Edad: 65 años
Motivo: Control
Antecedentes familiares: No
Tratamiento hormonal: No
Última menstruación: hace 18 años
Número de hijos: 3

MAMOGRAFÍA DIGITALIZADA BILATERAL CRÁNEO-CAUDAL Y MEDIO LATERAL OBLÍCUAS
No se observan alteraciones cutáneas ni del pezón.
Las mamas están compuestas por sectores dispersos de densidad fibroglandular (ACR tipo b).
No se visualizan calcificaciones sospechosas.
Se evidencian calcificaciones vasculares incipientes en ambas mamas.
En ambas regiones pectoaxilar impresiona estroma mamario, compatible con mama supernumeraria Tipo IV (clasificación de Kajava).
Imágenes nodulares con caracteres ganglionares en ambas regiones pectoaxilares.
CONCLUSIÓN:
- Calcificaciones con caracteres benignos en ambas mamas.
- Imagen compatible con mama axilar bilateral.
- BI-RADS ® 2 (según la ACR).
RECOMENDACIONES:
- Se sugiere control anual.